Edad: 41 años
Indicación: Mamas con prótesis - Control
Historia familiar: No
Tratamiento hormonal: No
Última menstruación: este mes
Número de hijos: 3
MAMOGRAFÍA DIGITAL BILATERAL CRÁNEO-CAUDAL Y MEDIO LATERAL OBLÍCUAS Y TÉCNICA DE EKLUND EN INCIDENCIA CC
Mamas con prótesis de ubicación retropectoral.
Las mamas se presentan heterogéneamente densas que podría ocultar algunos nódulos pequeños (mamas tipo c).
Los implantes se presentan íntegros, sin deformaciones ni desplazamientos.
No se observan calcificaciones sospechosas.
Se visualizan calcificaciones puntiformes aisladas en ambas mamas.
Imágenes nodulares con caracteres ganglionares en la región pectoaxilar derecha.
En mamografía anterior realizada en fecha 27-11-20 la paciente aún no contaba con implantes mamarios, además se describe un área de asimetría en mama izquierda, no delimitada en estudio actual.
CONCLUSIÓN:
-   MAMAS CON PROTESIS.
-   MAMAS CON ÁREAS DENSAS.
-   CALCIFICACIONES CON CARACTERES BENIGNOS EN AMBAS MAMAS.
-  BI-RADS 2 (Según la ACR).
RECOMENDACIONES:
- SE SUGIERE CORRELACIÓN CON ECOGRAFÍA MAMARIA Y CONTROLES SEGÚN CRITERIO DEL MÉDICO TRATANTE.